Edad: 58 años
Indicación: Cirugía conservadora de mama derecha por Cancer
Antecedentes familiares: No
Terapia hormonal: No
FUM: hace 10 años
Hijos: 3
MAMOGRAFÍA DIGITAL BILATERAL CRÁNEO-CAUDAL Y MEDIO LATERAL OBLÍCUAS
LAS MAMAS ESTÁN COMPUESTAS POR TEJIDO ADIPOSO CASI EN SU TOTALIDAD (MAMAS TIPO A).
EN EL CSE DE LA MAMA DERECHA, SE VISUALIZA RETRACCIÓN CUTÁNEA, CON DISTORSIÓN DE LA ARQUITECTURA PARENQUIMATOSA A ESE NIVEL, ASOCIADO A LIGERO ENGROSAMIENTO CUTÁNEO PERIAREOLAR, A CORRELACIONAR CON ANTECEDENTE QUIRÚRGICO.
NO SE OBSERVAN CALCIFICACIONES SOSPECHOSAS.
SE EVIDENCIAN CALCIFICACIONES PUNTIFORMES AISLADAS EN AMBAS MAMAS Y ANULARES EN LA MAMA DERECHA.
IMÁGENES NODULARES CON CARACTERES GANGLIONARES EN LA REGIÓN PECTOAXILAR IZQUIERDA.
REGIÓN PECTOAXILAR DERECHA SIN IMÁGENES GANGLIONARES Y CON RETRACCIÓN CUTÁNEA, EN RELACIÓN A CAMBIOS QUIRÚRGICOS.
CONCLUSIÓN:
-  ÁREA DE DISTORSIÓN PARENQUIMATOSA EN MAMA DERECHA, EN PROBABLE RELACIÓN A CAMBIOS POSQUIRÚRGICOS.
- CALCIFICACIONES CON CARACTERES BENIGNOS EN AMBAS MAMAS.
- BI-RADS 2 (Según la ACR).
RECOMENDACIONES:
- SE SUGIERE CONTROL MAMOGRÁFICO ANUAL.